Edad: 34 años
Indicación: Microcalcificaciones en mama derecha
Historia familiar: No
Terapia hormonal: No
Última menstruación: este mes
Número de hijos: 0
MAMOGRAFÍA DIGITAL BILATERAL CRÁNEO-CAUDAL Y MEDIO LATERAL OBLÍCUAS
NO SE OBSERVAN ALTERACIONES CUTÁNEAS NI DEL MAMELÓN.
LAS MAMAS SE PRESENTAN HETEROGÉNEAMENTE DENSAS QUE PODRÍA OCULTAR ALGUNOS NÓDULOS PEQUEÑOS (MAMAS TIPO C).
EN AMBAS MAMAS IMPRESIONAN ALGUNAS OPACIDADES NODULARES OVALADAS, ISODENSAS Y DE MÁRGENES OSCURECIDOS, QUE MIDEN ENTRE 3 Y 6 MM DE DIÁMETRO MAYOR.
EN EL CSE, PLANO MEDIO DE LA MAMA DERECHA, SE VISUALIZA UNA IMAGEN DE DENSIDAD METÁLICA, COMPATIBLE CON CLIP DE MARCACIÓN.
LAS REGIONES PECTOAXILARES FUERON ESCASAMENTE ABARCADAS.
MAMOGRAFÍA DE FECHA 02-09-21 INFORMA MICROCALCIFICACIONES EN POLVO EN MAMA DERECHA Y MASTOPATÍA FIBROQUÍSTICA.
CONCLUSIÓN:
- BI-RADS 0 (Según la ACR).
RECOMENDACIONES:
- SE SUGIERE ECOGRAFÍA MAMARIA PARA POSTERIOR RECATEGORIZACIÓN.